Edad: 41 años
Indicación: Prótesis bilateral - Control
Historia familiar: Tía(s)
Terapia hormonal: No
FUM: este mes
Hijos: 0
MAMOGRAFÍA DIGITAL BILATERAL CRÁNEO-CAUDAL Y MEDIO LATERAL OBLÍCUAS
Mamas con prótesis de ubicación retroglandular.
Las mamas son heterogéneamente densas, que podrían ocultar algunos nódulos pequeños (mamas tipo c).
La cápsula de los implantes se presentas íntegras sin deformaciones ni desplazamientos
No se evidencian calcificaciones sospechosas.
Se visualizan calcificaciones puntiformes aisladas en ambas mamas.
Imágenes nodulares con caracteres ganglionares en ambas regiones pectoaxilares.
CONCLUSIÓN:
-   MAMAS CON PROTESIS.
-   MAMAS CON ÁREAS DENSAS.
-   CALCIFICACIONES CON CARACTERES BENIGNOS EN AMBAS MAMAS.
-  BI-RADS 2 (Según la ACR).
RECOMENDACIONES:
- SUERIMOS CORRELACIÓN CON ECOGRAFÍA MAMARIA.